Edad: 48 años
Motivo: Control
Antecedentes familiares: Abuela(s)
Terapia hormonal: No
FUM: el mes pasado
Número de hijos: 3

MAMOGRAFÍA DIGITALIZADA BILATERAL CRÁNEO-CAUDAL Y MEDIO LATERAL OBLÍCUAS
NO SE OBSERVAN ALTERACIONES CUTÁNEAS NI DEL PEZÓN.
LAS MAMAS ESTÁN COMPUESTAS POR SECTORES DISPERSOS DE DENSIDAD FIBROGLANDULAR (MAMAS TIPO B).
NO SE OBSERVAN CALCIFICACIONES SOSPECHOSAS.
SE VISUALIZAN CALCIFICACIONES PUNTIFORMES AISLADAS EN AMBAS MAMAS.
LAS REGIONES PECTOAXILARES ABARCADAS SE PRESENTAN LIBRES.
CONCLUSIÓN:
- CALCIFICACIONES CON CARACTERES BENIGNOS EN AMBAS MAMAS.
- BI-RADS 2 (Según la ACR).
RECOMENDACIONES:
- SE SUGIERE CORRELACIÓN CON ECOGRAFÍA MAMARIA Y CONTROL MAMOGRÁFICO ANUAL.